Edad: 41 años
Motivo del estudio: Primer control mamográfico
Historia familiar: No
Terapia hormonal: No
Última menstruación: este mes
Número de hijos: 1
MAMOGRAFÍA DIGITALIZADA BILATERAL CRÁNEO-CAUDAL Y MEDIO LATERAL OBLÍCUAS
NO SE OBSERVAN ALTERACIONES CUTÁNEAS NI DEL PEZÓN.
LAS MAMAS SE PRESENTAN HETEROGÉNEAMENTE DENSAS QUE PODRÍA OCULTAR ALGUNOS NÓDULOS PEQUEÑOS (MAMAS TIPO C).
EN EL CSE, PLANO POSTERIOR DE LA MAMA DERECHA, SE VISULIZA UNA IMAGEN NODULAR OVALADA, ISODENSA Y DE MÁRGENES OSCURECIDOS, QUE MIDE 6 MM DE DIÁMETRO MAYOR.
NO SE OBSERVAN CALCIFICACIONES SOSPECHOSAS.
IMÁGENES NODULARES CON CARACTERES GANGLIONARES EN LA REGIÓN PECTOAXILAR DERECHA.
CONCLUSIÓN:
- MAMAS CON ÁREAS DENSAS.
- IMAGEN NODULAR DE NATURALEZA A DETERMINAR EN LA MAMA DERECHA.
- BI-RADS 0 (Según la ACR). Requerirá de estudio complementario.
RECOMENDACIONES:
- SE SUGIERE ECOGRAFÍA MAMARIA PARA POSTERIOR RECATEGORIZACIÓN.